Edad: 43 años
Motivo: Control
Antecedentes familiares: No
Tratamiento hormonal: No
FUM: este mes
Número de hijos: 2

MAMOGRAFÍA DIGITAL BILATERAL CRÁNEO-CAUDAL Y MEDIO LATERAL OBLÍCUAS
NO SE OBSERVAN ALTERACIONES CUTÁNEAS NI DEL MAMELÓN.-
LAS MAMAS SE PRESENTAN HETEROGÉNEAMENTE DENSAS QUE PODRÍA OCULTAR ALGUNOS NÓDULOS PEQUEÑOS (MAMAS TIPO C).-
NO SE OBSERVAN  CALCIFICACIONES SOSPECHOSAS.-
SE VISUALIZAN CALCIFICACIONES PUNTIFORMES AISLADAS EN AMBAS MAMAS.-
IMÁGENES NODULARES CON CARACTERES GANGLIONARES EN AMBAS REGIONES PECTOAXILARES.-
CONCLUSIÓN:
- MAMAS CON ÁREAS DENSAS.-
- CALCIFICACIONES CON CARACTERES BENIGNOS EN AMBAS MAMAS.-
- BI-RADS 2 (Según la ACR).-
RECOMENDACIONES:
- SE SUGIERE CORRELACIÓN CON ECOGRAFÍA MAMARIA DEBIDO AL PATRÓN MAMOGRÁFICO.-